Edad: 45 años
Indicación: Control
Antecedentes familiares: No
Terapia hormonal: No
Última menstruación: este mes
Hijos: 1
MAMOGRAFÍA DIGITAL BILATERAL CRÁNEO-CAUDAL Y MEDIO LATERAL OBLÍCUAS
NO SE OBSERVAN ALTERACIONES CUTÁNEAS NI DEL MAMELÓN.-
LAS MAMAS SE PRESENTAN HETEROGÉNEAMENTE DENSAS QUE PODRÍAN OCULTAR ALGUNOS NÓDULOS PEQUEÑOS (MAMAS TIPO C).-
NO SE OBSERVAN  CALCIFICACIONES SOSPECHOSAS.-
IMÁGENES NODULARES CON CARACTERES GANGLIONARES EN AMBAS REGIONES PECTOAXILARES.-
CONCLUSIÓN:
- MAMAS CON ÁREAS DENSAS.-
- BI-RADS 1 (Según la ACR).-
RECOMENDACIONES:
- SE SUGIERE CORRELACIÓN CON ECOGRAFÍA MAMARIA DEBIDO AL PATRÓN MAMOGRÁFICO.-